Edad: 59 años
Motivo del estudio: Control
Historia familiar: No
Tratamiento hormonal: No
Última menstruación: hace 19 años
Número de hijos: 0

MAMOGRAFÍA DIGITALIZADA BILATERAL CRÁNEO-CAUDAL Y MEDIO LATERAL OBLÍCUAS
No se observan alteraciones cutáneas ni del pezón.
Las mamas se presentan heterogéneamente densas que podría ocultar algunos nódulos pequeños (ACR tipo c).
No se observan calcificaciones sospechosas.
Se visualizan calcificaciones redondeadas aisladas en ambas mamas.
Imagen nodular con carácter ganglionar, en la región pectoaxilar derecha.
Sin cambios significativos con respecto a mamografías anteriores.
CONCLUSIÓN:
- Mamas con áreas densas.
- Calcificaciones con caracteres benignos en ambas mamas.
Ecografía mamaria previa informa formación nodular sólida, circunscrita y palpable en mama derecha. BI-RADS ® 0 (según la ACR).
RECOMENDACIONES:
- Se sugiere correlación con ecografía mamaria actualizada y caracterización histológica de la lesión según criterio clínico.